Edad: 53 años
Motivo: Control
Historia familiar: No
Tratamiento hormonal: No
FUM: hace 5 años
Hijos: 3
MAMOGRAFÍA DIGITAL BILATERAL CRÁNEO-CAUDAL Y MEDIO LATERAL OBLÍCUAS
NO SE OBSERVAN ALTERACIONES CUTÁNEAS NI DEL MAMELÓN.
LAS MAMAS ESTÁN COMPUESTAS POR SECTORES DISPERSOS DE DENSIDAD FIBROGLANDULAR (MAMAS TIPO B).
EN AMBAS MAMAS IMPRESIONAN ALGUNASPEQUEÑAS IMÁGENES NODULARES OVALADAS, ISODENSAS Y DE MÁRGENES OSCURECIDOS, QUE MIDEN ENTRE 3 Y 5 MM DE DIÁMETRO MAYOR, LAS CUALES REQUERIRÁN DE EVALUACIÓN ECOGRÁFICA.
NO SE OBSERVAN CALCIFICACIONES SOSPECHOSAS.
SE EVIDENCIAN CALCIFICACIONES PUNTIFORMES AISLADAS EN AMBAS MAMAS.
IMÁGENES NODULARES CON CARACTERES GANGLIONARES EN AMBAS REGIONES PECTOAXILARES.
CONCLUSIÓN:
- IMÁGENES NODULARES DE NATURALEZA A DETERMINAR EN AMBAS MAMAS.
- CALCIFICACIONES CON CARACTERES BENIGNOS EN AMBAS MAMAS.
- BI-RADS 0 (Según la ACR). Requerirá de estudio complementario.
RECOMENDACIONES:
- SE SUGIERE ECOGRAFÍA MAMARIA PARA POSTERIOR RECATEGORIZACIÓN.